Edad: 51 años
Motivo del estudio: Control de fibroadenoma en mama derecha
Historia familiar: No
Tratamiento hormonal: No
Última menstruación: hace más de 1 año
Hijos: 4
MAMOGRAFÍA DIGITALIZADA BILATERAL CRÁNEO-CAUDAL Y MEDIO LATERAL OBLÍCUAS
NO SE OBSERVAN ALTERACIONES CUTÁNEAS NI DEL PEZÓN.
LAS MAMAS ESTÁN COMPUESTAS POR SECTORES DISPERSOS DE DENSIDAD FIBROGLANDULAR (MAMAS TIPO B).
NO SE OBSERVAN CALCIFICACIONES SOSPECHOSAS.
SE VISUALIZAN CALCIFICACIONES PUNTIFORMES AISLADAS EN AMBAS MAMAS.
IMÁGENES NODULARES CON CARACTERES GANGLIONARES EN LA REGIÓN PECTOAXILAR DERECHA.
CONCLUSIÓN:
- CALCIFICACIONES CON CARACTERES BENIGNOS EN AMBAS MAMAS.
- BI-RADS 2 (Según la ACR).
RECOMENDACIONES:
- SE SUGIERE CORRELACIÓN CON ECOGRAFÍA MAMARIA DEBIDO AL ANTECEDENTE DE LA PACIENTE.